Edad: 44 años
Motivo: Control
Antecedentes familiares: No
Tratamiento hormonal: ACO
Última menstruación: el mes pasado
Hijos: 1

MAMOGRAFÍA DIGITALIZADA BILATERAL CRÁNEO-CAUDAL Y MEDIO LATERAL OBLÍCUAS
No se observan alteraciones cutáneas ni del pezón.
Las mamas se presentan heterogéneamente densas que podría ocultar algunos nódulos pequeños (mamas tipo c).
En el CSE, plano posterior de la mama derecha, se visualiza una imagen nodular redondeadas, isodensa, circunscrita, de 6 mm de diámetro, con caracteres de ganglio linfático intramamario.
No se observan calcificaciones sospechosas.
Se evidencian calcificaciones puntiformes aisladas en ambas mamas y una calcificación anular en la mama derecha.
Imágenes nodulares con caracteres ganglionares en ambas regiones pectoaxilares.
Sin cambios significativos con respecto a mamografía anterior.
CONCLUSIÓN:
- Mamas con áreas densas.
- Imagen nodular con carácter de GLI en la mama derecha.
- Calcificaciones con caracteres benignos en ambas mamas.
- Bi-rads 2 (según la ACR).
RECOMENDACIONES:
- Se sugiere correlación con ecografía mamaria debido al patrón mamográfico y control mamográfico anual.